Edad: 59 años
Motivo: Control
Historia familiar: Tía(s)
Terapia hormonal: No
Última menstruación: hace 6 años
Número de hijos: 4

MAMOGRAFÍA DIGITALIZADA BILATERAL CRÁNEO-CAUDAL Y MEDIO LATERAL OBLÍCUAS
No se observan alteraciones cutáneas ni del pezón.
Las mamas están compuestas por tejido adiposo casi en su totalidad (ACR tipo a).
Se evidencian calcificaciones vasculares incipientes y puntiformes aisladas en ambas mamas y una calcificación redondeada a la región retroareolar de la mama derecha.
No se visualizan calcificaciones sospechosas de malignidad.
Las regiones pectoaxilares abarcadas se presentan libres.
En estudio actual impresiona una ligera disminución de la densidad mamaria, en relación a mamografía anterior.
IMPRESIÓN DIAGNÓSTICA Y VALORACIÓN:
- Calcificaciones con caracteres benignos en ambas mamas.
- BI-RADS ® 2 (según la ACR).
RECOMENDACIONES:
- Se sugiere control mamográfico anual.